EDAD: 48 años
MOTIVO DEL ESTUDIO: Control
ANTECEDENTES FAMILIARES: No
TRATAMIENTO HORMONAL: T4
FUM: hace 2 años
HIJOS: 1

MAMOGRAFÍA DIGITAL BILATERAL CRÁNEO-CAUDAL Y MEDIO LATERAL OBLÍCUAS
NO SE OBSERVAN ALTERACIONES CUTÁNEAS NI DEL MAMELÓN.-
LAS MAMAS SE PRESENTAN HETEROGÉNEAMENTE DENSAS, LO QUE PODRÍA OCULTAR AGUNOS NÓDULOS PEQUEÑOS (MAMAS TIPO C).-
NO SE OBSERVAN CALCIFICACIONES SOSPECHOSAS.-
SE EVIDENCIAN CALCIFICACIONES PUNTIFORMES AISLADAS EN AMBAS MAMAS.-
LAS REGIONES PECTOAXILARES ABARCADAS SE PRESENTAN LIBRES.-
CONCLUSIÓN:
- MAMAS CON ÁREAS DENSAS.-
- CALCIFICACIONES CON CARACTERES BENIGNOS EN AMBAS MAMAS.-
- BI-RADS 2 (Según la ACR).-
RECOMENDACIONES:
- SE SUGIERE CORRELACIÓN CON ECOGRAFÍA MAMARIA Y CON ESTUDIOS ANTERIORES.-